Edad: 41 años
Motivo del estudio: Control
Antecedentes familiares: No
Tratamiento hormonal: No
FUM: el mes pasado
Hijos: 3
MAMOGRAFÍA DIGITAL BILATERAL CRÁNEO-CAUDAL Y MEDIO LATERAL OBLÍCUAS
NO SE OBSERVAN ALTERACIONES CUTÁNEAS NI DEL MAMELÓN.
LAS MAMAS SE PRESENTAN HETEROGÉNEAMENTE DENSAS, QUE PODRÍA OCULTAR ALGUNOS NÓDULOS PEQUEÑOS (MAMAS TIPO C).
NO SE OBSERVAN CALCIFICACIONES SOSPECHOSAS.
SE VISUALIZAN CALCIFICACIONES PUNTIFORMES AISLADAS EN AMBAS MAMAS Y UNA REDONDEADA EN LA MAMA IZQUIERDA.
IMÁGENES NODULARES CON CARACTERES GANGLIONARES EN AMBAS REGIONES PECTOAXILARES.
CONCLUSIÓN:
- MAMAS CON ÁREAS DENSAS.
- CALCIFICACIONES CON CARACTERES BENIGNOS EN AMBAS MAMAS.
ECOGRAFÍA MAMARIA REALIZADA EN FECHA 28-10-20 INFORMA NÓDULO CIRCUNSCRIPTO EN MAMA DERECHA. BI-RADS 0 (Según la ACR).
RECOMENDACIONES:
- SE SUGIERE CORRELACIÓN CON ECOGRAFÍA MAMARIA ACTUALIZADA Y CONTROLES SEGÚN CRITERIO DEL MÉDICO TRATANTE.